Edad: 57 años
Indicación: Control
Antecedentes familiares: Tía(s)
Tratamiento hormonal: No
FUM: hace 10 años
Número de hijos: 3
MAMOGRAFÍA DIGITALIZADA BILATERAL CRÁNEO-CAUDAL Y MEDIO LATERAL OBLÍCUAS
No se observan alteraciones cutáneas ni del pezón.
Las mamas están compuestas por sectores dispersos de densidad fibroglandular (mamas tipo b).
En la mama izquierda impresionan algunas opacidades nodulares ovaladas, isodensas y de márgenes oscurecidos, que miden entre 4 y 6 mm de diámetro mayor, no delimitadas en mamografía anterior.
No se observan calcificaciones sospechosas.
Se visualizan calcificaciones puntiformes aisladas en ambas mamas.
Imagen nodular visualizado parcialmente, con carácter ganglionar, en la región pectoaxilar derecha.
CONCLUSIÓN:
- Opacidades nodulares de naturaleza a determinar en la mama izquierda.
- Calcificaciones con caracteres benignos en ambas mamas.
- Bi-rads 0 (según la ACR). Requerirá de estudio complementario.
RECOMENDACIONES:
- Se sugiere ecografía mamaria para posterior recategorización.